Edad: 50 años
Motivo: Mastectomía izquierda por Cancer
Historia familiar: No
Terapia hormonal: Tamoxifeno
FUM: el mes pasado
Número de hijos: 2

MAMOGRAFÍA DIGITALIZADA DERECHA CRÁNEO-CAUDAL, MEDIO LATERAL OBLÍCUA Y LATERAL ESTRICTA
No se observan alteraciones cutáneas ni del pezón.
La mama se presenta heterogéneamente densa, lo que podría ocultar algunos nódulos pequeños (ACR tipo c).
No se visualizan calcificaciones sospechosas de malignidad.
Se evidencian calcificaciones puntiformes aisladas.
Imágenes nodulares con caracteres ganglionares en la región pectoaxilar.
Sin cambios significativos con respecto a mamografía anterior.
CONCLUSIÓN:
- Mama con áreas densas.
- Calcificaciones con caracteres benignos.
- BI-RADS ® 2 (según la ACR).
RECOMENDACIONES:
- Se sugiere correlación con ecografía mamaria debido al patrón mamográfico y control mamográfico anual.